Edad: 62 años
Indicación: Primer control mamográfico
Historia familiar: No
Tratamiento hormonal: No
Última menstruación: hace 11 años
Número de hijos: 3
MAMOGRAFÍA DIGITAL BILATERAL CRÁNEO-CAUDAL Y MEDIO LATERAL OBLÍCUAS
No se observan alteraciones cutáneas ni del pezón.
Las mamas están compuestas por tejido adiposo casi en su totalidad (ACR tipo a).
En la incidencia MLO, región superior, plano medio de la mama derecha, impresiona un área de asimetría de densidad, la cual se dispersa en la incidencia CC, por lo que podría corresponder a una superposición estromal.
No se visualizan calcificaciones sospechosas de malignidad.
Se evidencian calcificaciones vasculares incipientes y redondeadas aisladas en ambas mamas.
Imágenes nodulares con caracteres ganglionares en ambas regiones pectoaxilares.
No se cuenta con estudios previos para informe comparativo.
IMPRESIÓN DIAGNÓSTICA Y VALORACIÓN:
- Calcificaciones con caracteres benignos en ambas mamas.
- BI-RADS ® 2 (según la ACR).
RECOMENDACIONES:
- Se sugiere control anual.